Edad: 41 años
Motivo del estudio: Control
Antecedentes familiares: No
Tratamiento hormonal: No
Última menstruación: el mes pasado
Número de hijos: 1
MAMOGRAFÍA DIGITALIZADA BILATERAL CRÁNEO-CAUDAL Y MEDIO LATERAL OBLÍCUAS
No se observan alteraciones cutáneas ni del pezón.
Las mamas se presentan heterogéneamente densas y con patrón micronodular (ACR tipo c).
Se evidencian calcificaciones puntiformes aisladas en ambas mamas.
No se visualizan calcificaciones sospechosas de malignidad.
Imágenes nodulares con caracteres ganglionares en ambas regiones pectoaxilares, algunos parcialmente visualizados.
Sin cambios significativos con respecto a mamografía anterior.
CONCLUSIÓN Y VALORACIÓN:
- Mamas con áreas densas y con patrón micronodular.
- Calcificaciones con caracteres benignos en ambas mamas.
- BI-RADS ® 2 (según la ACR).
RECOMENDACIONES:
- Se sugiere correlación con ecografía mamaria debido al patrón mamográfico.